EDAD: 63 años
INDICACIÓN: Control
HISTORIA FAMILIAR: Prima(s)
TRATAMIENTO HORMONAL: T4
ÚLTIMA MENSTRUACIÓN: hace 9 años
HIJOS: 2
MAMOGRAFÍA DIGITALIZADA BILATERAL CRÁNEO-CAUDAL Y MEDIO LATERAL OBLÍCUAS
NO SE OBSERVAN ALTERACIONES CUTÁNEAS NI DEL PEZÓN.
LAS MAMAS ESTÁN COMPUESTAS POR TEJIDO ADIPOSO CASI EN SU TOTALIDAD (TIPO A).
EN EL CSE, PLANO POSTERIOR DE LA MAMA IZQUIERDA, SE VISUALIZA UNA PEQUEÑA IMAGEN NODULAR OVALADA, ISODENSA, CIRCUNSCRIPTA, DE 5 MM DE DIÁMETRO MAYOR, CON CARACTERES DE GANGLIO LINFÁTICO INTRAMAMARIO.
NO SE OBSERVAN CALCIFICACIONES SOSPECHOSAS.
SE EVIDENCIAN CALCIFICACIONES VASCULARES INCIPIENTES EN AMBAS MAMAS.
IMÁGENES NODULARES CON CARACTERES GANGLIONARES DE ASPECTO HABITUAL, EN AMBAS REGIONES PECTOAXILARES.
CONCLUSIÓN:
- IMAGEN NODULAR CON CARÁCTER DE GLI EN MAMA DERECHA.
- CALCIFICACIONES CON CARACTERES BENIGNOS EN AMBAS MAMAS.
- BI-RADS 2 (Según la ACR).
RECOMENDACIONES:
- SE SUGIERE CONTROL MAMOGRÁFICO ANUAL.